Edad: 50 años
Motivo del estudio: Control
Antecedentes familiares: No
Tratamiento hormonal: No
Última menstruación: hace 2 años
Hijos: 3
MAMOGRAFÍA DIGITAL BILATERAL CRÁNEO-CAUDAL Y MEDIO LATERAL OBLÍCUAS
NO SE OBSERVAN ALTERACIONES CUTÁNEAS NI DEL MAMELÓN.
LAS MAMAS ESTÁN COMPUESTAS POR TEJIDO ADIPOSO CASI EN SU TOTALIDAD (MAMAS TIPO A).
NO SE OBSERVAN CALCIFICACIONES SOSPECHOSAS.
SE EVIDENCIAN CALCIFICACIONES DIFUSAS, CON CARACTERES DE CALCIFICACIONES CUTÁNEAS, EN AMBAS MAMAS.
IMÁGENES NODULARES CON CARACTERES GANGLIONARES EN AMBAS REGIONES PECTOAXILARES.
CONCLUSIÓN:
- CALCIFICACIONES CON CARACTERES BENIGNOS EN AMBAS MAMAS.
- BI-RADS 2 (Según la ACR).
RECOMENDACIONES:
- SE SUGIERE CONTROL MAMOGRÁFICO ANUAL.